Motivo: Primer control mamográfico
Historia familiar: No
Tratamiento hormonal: T4
Última menstruación: el mes pasado
Hijos: 0
MAMOGRAFÍA DIGITALIZADA BILATERAL CRÁNEO-CAUDAL Y MEDIO LATERAL OBLÍCUAS
No se observan alteraciones cutáneas ni del pezón.
Las mamas están compuestas por tejido adiposo casi en su totalidad (ACR tipo a).
No se logra apreciar formaciones nodulares, asimetrías ni áreas de distorsión parenquimatosa.
No se visualizan calcificaciones sospechosas de malignidad.
Imágenes nodulares con caracteres ganglionares en ambas regiones pectoaxilares.
No se cuenta con estudios previos para informe comparativo.
CONCLUSIÓN Y VALORACIÓN:
- Mamografía dentro de los parámetros normales para la edad de la paciente.
- BI-RADS ® 1 (según la ACR).
RECOMENDACIONES:
- Se sugiere controles según criterio del médico tratante.